Edad: 63 años
Motivo: Control
Antecedentes familiares: No
Tratamiento hormonal: No
FUM: hace 15 años
Número de hijos: 3

MAMOGRAFÍA DIGITALIZADA BILATERAL CRÁNEO-CAUDAL Y MEDIO LATERAL OBLÍCUAS
NO SE OBSERVAN ALTERACIONES CUTÁNEAS NI DEL PEZÓN.
LAS MAMAS ESTÁN COMPUESTAS POR SECTORES DISPERSOS DE DENSIDAD FIBROGLANDULAR, OBSERVÁNDOSE MAYOR CONFLUENCIA ESTROMAL EN AMBAS REGIONES RETROAREOLARES (TIPO B).
NO SE OBSERVAN CALCIFICACIONES SOSPECHOSAS.
SE VISUALIZAN CALCIFICACIONES VASCULARES INCIPIENTES EN AMBAS MAMAS.
LAS REGIONES PECTOAXILARES ABARCADAS SE PRESENTAN LIBRES.
CONCLUSIÓN:
- CALCIFICACIONES CON CARACTERES BENIGNOS EN AMBAS MAMAS.
- BI-RADS 2 (Según la ACR).
RECOMENDACIONES:
- SE SUGIERE CORRELACIÓN CON ECOGRAFÍA MAMARIA Y CONTROL MAMOGRÁFICO ANUAL.